EDAD: 53 años
MOTIVO: ADAF retroareolar derecha por mamografía
HISTORIA FAMILIAR: No
TERAPIA HORMONAL: No
ÚLTIMA MENSTRUACIÓN: hace 7 años
HIJOS: 1
MAMOGRAFÍA DIGITALIZADA BILATERAL CRÁNEO-CAUDAL Y MEDIO LATERAL OBLÍCUAS
No se observan alteraciones cutáneas ni del pezón.
Las mamas están compuestas por sectores dispersos de densidad fibroglandular (ACR tipo b).
En la región retroareolar de la mama derecha, llama la atención un área de asimetría focal, ya visualizada en mamografía anterior y la cual no presenta cambios significativos.
Se evidencian calcificaciones puntiformes aisladas en ambas mamas.
No se observan calcificaciones sospechosas de malignidad.
Imágenes nodulares con caracteres ganglionares en ambas regiones pectoaxilares, algunos parcialmente visualizados.
CONCLUSIÓN Y VALORACIÓN:
- Área de asimetría focal retroareolar derecha, estable.
- Calcificaciones con caracteres benignos en ambas mamas.
- BI-RADS ® 2 (según la ACR).
RECOMENDACIONES:
- Se sugiere correlación con ecografía mamaria y control mamográfico anual.